Edad: 39 años
Indicación: Nódulos mamarios bilaterales
Historia familiar: No
Tratamiento hormonal: No
FUM: hace 2 años
Número de hijos: 3
MAMOGRAFÍA DIGITALIZADA BILATERAL CRÁNEO-CAUDAL Y MEDIO LATERAL OBLÍCUAS
No se observan alteraciones cutáneas ni del pezón.
Las mamas se presentan heterogéneamente densas que podría ocultar algunos nódulos pequeños (mamas tipo c).
En ambas mamas se visualizan varias imágenes nodulares, más numerosas y de mayor tamaño en la mama izquierda, ovaladas, isodensas, algunas circunscritas y otras de márgenes oscurecidos, que miden entre 5 y 15 mm de diámetro mayor.
No se observan calcificaciones sospechosas.
Se evidencian calcificaciones aisladas con caracteres de benignidad en ambas mamas.
Imágenes nodulares con caracteres ganglionares en la región pectoaxilar izquierda.
CONCLUSIÓN:
- Mamas con áreas densas.
- Imágenes nodulares de naturaleza a determinar en ambas mamas.
- Calcificaciones con caracteres benignos en ambas mamas.
- Bi-rads 0 (según la ACR). Requerirá de estudio complementario.
RECOMENDACIONES:
- Se sugiere ecografía mamaria para posterior recategorización.